Edad: 64 años
Indicación: Control
Historia familiar: No
Tratamiento hormonal: No
FUM: hace 17 años
Hijos: 3
MAMOGRAFÍA DIGITALIZADA BILATERAL CRÁNEO-CAUDAL Y MEDIO LATERAL OBLÍCUAS
No se observan alteraciones cutáneas. Impresiona pezón umbilicado bilateral.
Las mamas están compuestas por sectores dispersos de densidad fibroglandular (ACR tipo b).
Se evidencian calcificaciones vasculares incipientes en ambas mamas.
No se visualizan calcificaciones sospechosas de malignidad.
Las regiones pectoaxilares abarcadas se presentan libres.
Sin cambios significativos con respecto a mamografía anterior.
CONCLUSIÓN Y VALORACIÓN:
- Calcificaciones con caracteres benignos en ambas mamas.
- BI-RADS ® 2 (según la ACR).
RECOMENDACIONES:
- Se sugiere control anual.